Edad: 47 años
Indicación: Control
Antecedentes familiares: No
Terapia hormonal: ACO
FUM: este mes

MAMOGRAFÍA DIGITALIZADA BILATERAL CRÁNEO-CAUDAL Y MEDIO LATERAL OBLÍCUAS
NO SE OBSERVAN ALTERACIONES CUTÁNEAS NI DEL PEZÓN.
LAS MAMAS ESTÁN COMPUESTAS POR TEJIDO ADIPOSO CASI EN SU TOTALIDAD (MAMAS TIPO A).
EN LA UNIÓN DE CUADRANTES, PLANO MEDIO DE LA MAMA IZQUIERDA, SE VISUALIZA UNA PEQUEÑA IMAGEN NODULAR OVALADA, ISODENSA, CIRCUNSCRIPTA, DE 5 MM DE DIÁMETRO MAYOR, CON CARACTERES DE GANGLIO LINFÁTICO INTRAMAMARIO.
NO SE OBSERVAN CALCIFICACIONES SOSPECHOSAS.
IMÁGENES NODULARES CON CARACTERES GAGNLIONARES, EN AMBAS REGIONES PECTOAXILARES.
CONCLUSIÓN:
- IMAGEN NODULAR CON CARÁCTER DE GLI EN MAMA IZQUIERDA.
- BI-RADS 2 (Según la ACR).
RECOMENDACIONES:
- SE SUGIERE CONTROL MAMOGRÁFICO ANUAL.